EDAD: 42 años
MOTIVO: Primer control mamográfico
ANTECEDENTES FAMILIARES: No
TERAPIA HORMONAL: No
ÚLTIMA MENSTRUACIÓN: este mes
HIJOS: 3

MAMOGRAFÍA DIGITAL BILATERAL CRÁNEO-CAUDAL Y MEDIO LATERAL OBLÍCUAS
NO SE OBSERVAN ALTERACIONES CUTÁNEAS NI DEL MAMELÓN.
LAS MAMAS ESTÁN COMPUESTAS POR SECTORES DISPERSOS DE DENSIDAD FIBROGLANDULAR, OBSERVÁNDOSE MAYOR CONFLUENCIA ESTROMAL EN AMBAS REGIONES RETROAREOLARES (TIPO B).
EN LA INCIDENCIA MLO, REGIÓN SUPERIOR, PLANO POSTERIOR DE LA MAMA IZQUIERDA, SE OBSERVA UN ÁREA DE ASIMETRÍA, DE ASPECTO NODULAR, DE 12 MM, SUGERENTE DE ESTUDIO COMPLEMENTARIO.
NO SE OBSERVAN CALCIFICACIONES SOSPECHOSAS.
IMÁGENES NODULARES VISUALIZADOS PARCIALMENTE, CON CARACTERES GANGLIONARES, EN AMBAS REGIONES PECTOAXILARES.
CONCLUSIÓN:
- ÁREA DE DENSIDAD ASIMÉTRICA DE ASPECTO NODULAR EN MAMA IZQUIERDA.
- BI-RADS 0 (Según la ACR). Requerirá de estudio complementario.
RECOMENDACIONES:
- SE SUGIERE CORRELACIÓN CON ECOGRAFÍA MAMARIA PARA POSTERIOR RECATEGORIZACIÓN.